EDAD: 40 años
INDICACIÓN: Cirugía conservadora de mama derecha por Cancer
HISTORIA FAMILIAR: No
TRATAMIENTO HORMONAL: ACO
ÚLTIMA MENSTRUACIÓN: hace 7 meses
HIJOS: 3
MAMOGRAFÍA DIGITAL BILATERAL CRÁNEO-CAUDAL Y MEDIO LATERAL OBLÍCUAS
LAS MAMAS SE PRESENTAN HETEROGÉNEAMENTE DENSAS QUE PODRÍA OCULTAR ALGUNOS NÓDULOS PEQUEÑOS (MAMAS TIPO C).
EN LA INCIDENCIA MLO, REGIÓN SUPERIOR DE LA MAMA DERECHA, SE VISUALIZA RETRACCIÓN CUTÁNEA, CON DISTORSIÓN DE LA ARQUITECTURA PARENQUIMATOS A ESE NIVEL, ASOCIADA A CLIPS QUIRÚRGICOS Y ENGROSAMIENTO CUTÁNEO PERIAREOLAR, A CORRELACIONAR CON ANTECEDENTE QUIRÚRGICO.
NO SE OBSERVAN CALCIFICACIONES SOSPECHOSAS.
SE EVIDENCIAN CALCIFICACIONES PUNTIFORMES AISLADAS EN AMBAS MAMAS.
IMAGEN NODULAR CON CARÁCTER GANGLIONAR, EN LA REGIÓN PECTOAXILAR IZQUIERDA.
SIN CAMBIOS SIGNIFICATIVOS CON RESPECTO A MAMOGRAFÍA ANTERIOR REALIZADA EL 18-10-21 EN ESTE MISMO SERVICIO.
CONCLUSIÓN:
-   MAMAS CON ÁREAS DENSAS.
- ÁREA DE DISTORSIÓN PARENQUIMATOSA EN MAMA DERECHA, EN PROBLABLE RELACIÓN A CAMBIOS POSQUIRÚRGICOS.
-   CALCIFICACIONES CON CARACTERES BENIGNOS EN AMBAS MAMAS.
- BI-RADS 2 (Según la ACR).
RECOMENDACIONES:
- SE SUGIERE CORRELACIÓN CON ECOGRAFÍA MAMARIA DEBIDO AL PATRÓN MAMOGRÁFICO Y CONTROLES SEGÚN CRITERIO DEL MÉDICO TRATANTE.